Edad: 41 años
Indicación: Primer control mamográfico
Historia familiar: No
Tratamiento hormonal: ACO
FUM: este mes
Número de hijos: 4
MAMOGRAFÍA DIGITAL BILATERAL CRÁNEO-CAUDAL Y MEDIO LATERAL OBLÍCUAS
NO SE OBSERVAN ALTERACIONES CUTÁNEAS.IMPRESIONA PEZÓN UMBILICADO DERECHO.
LAS MAMAS SON MUY DENSAS, LO QUE DISMINUYE LA SENSIBILIDAD MAMOGRÁFICA (TIPO D).
NO SE OBSERVAN CALCIFICACIONES SOSPECHOSAS.
SE VISUALIZAN CALCIFICACIONES PUNTIFORMES AISLADAS EN AMBAS MAMAS.
IMÁGENES NODULARES CON CARACTERES GANGLIONARES EN AMBAS REGIONES PECTOAXILARES.
CONCLUSIÓN:
- MAMAS DENSAS.
- CALCIFICACIONES CON CARACTERES BENIGNOS EN AMBAS MAMAS.
- BI-RADS 2 (Según la ACR).
RECOMENDACIONES:
- SE SUGIERE ECOGRAFÍA MAMARIA DEBIDO AL PATRÓN MAMOGRÁFICO.